Edad: 48 años
Motivo: Control
Historia familiar: No
Tratamiento hormonal: No
FUM: hace 5 años
Hijos: 0
MAMOGRAFÍA DIGITALIZADA BILATERAL CRÁNEO-CAUDAL Y MEDIO LATERAL OBLÍCUAS
No se observan alteraciones cutáneas ni del pezón.
Las mamas se presentan heterogéneamente densas que podría ocultar algunos nódulos pequeños (ACR tipo c).
En la incidencia MLO, región inferior, plano medio-posterior de la mama derecha, impresiona un área de asimetría, no delimitada en mamografías anteriores, y la cual requerirá de evaluación complementaria.
No se observan calcificaciones sospechosas.
Las regiones pectoaxilares abarcadas se presentan libres.
CONCLUSIÓN:
- Mamas con áreas densas.
- Área de asimetría en mama derecha.
- BI-RADS ® 0 (según la ACR).
RECOMENDACIONES:
- Se sugiere ecografía mamaria para posterior recategorización.